EDAD: 72 años
INDICACIÓN: Control
ANTECEDENTES FAMILIARES: No
TERAPIA HORMONAL: No
ÚLTIMA MENSTRUACIÓN: hace 25 años
HIJOS: 2
MAMOGRAFÍA DIGITALIZADA BILATERAL CRÁNEO-CAUDAL Y MEDIO LATERAL OBLÍCUAS
Las mamas están compuestas por tejido adiposo casi en su totalidad (ACR tipo a).
Se observa engrosamiento cutáneo infra areolar izquierdo, en coincidencia con nivel de cicatriz observada a la ectoscopía, a correlacionar con antecedente de la paciente.
Se evidencian algunas calcificaciones redondeadas en ambas mamas, más numerosas del lado izquierdo, con caracteres de calcificaciones cutáneas.
No se visualizan calcificaciones sospechosas de malignidad.
Las regiones pectoaxilares abarcadas se presentan libres.
Sin cambios significativos con respecto a mamografías anteriores.
CONCLUSIÓN:
- Calcificaciones con caracteres benignos en ambas mamas.
- BI-RADS ® 2 (según la ACR).
RECOMENDACIONES:
- Se sugiere control anual.